Edad: 49 años
Motivo del estudio: Nódulos mamarios bilaterales
Historia familiar: No
Tratamiento hormonal: No
FUM: hace 4 años
Número de hijos: 3
MAMOGRAFÍA DIGITAL BILATERAL CRÁNEO-CAUDAL Y MEDIO LATERAL OBLÍCUAS
No se observan alteraciones cutáneas ni del pezón.
Las mamas se presentan heterogéneamente densas que podría ocultar algunos nódulos pequeños (ACR tipo c).
En ambas mamas impresionan algunas opacidades nodulares ovaladas, isodensas y de márgenes oscurecidos, que miden entre 4 y 8 mm de diámetro mayor, ya visualizadas en mamografía anterior.
Se evidencian calcificaciones redondeadas y puntiformes aisladas en ambas mamas.
No se observan calcificaciones sospechosas de malignidad.
Imágenes nodulares con caracteres ganglionares, en ambas regiones pectoaxilares.
CONCLUSIÓN:
- Mamas con áreas densas.
- Opacidades nodulares en ambas mamas, las cuales, según ecografía mamaria con la que contamos, corresponderían a formaciones quísticas simples.
- Calcificaciones con caracteres benignos en ambas mamas.
- En confrontación mamográfica y ecográfica, corresponde a BI-RADS ® 2 (según la ACR).
RECOMENDACIONES:
- Se sugiere correlación con ecografía mamaria actualizada y control mamográfico anual.